EDAD: 66 años
INDICACIÓN: Control
ANTECEDENTES FAMILIARES: Tía(s)
TERAPIA HORMONAL: No
FUM: hace 14 años
HIJOS: 1
MAMOGRAFÍA DIGITAL BILATERAL CRÁNEO-CAUDAL Y MEDIO LATERAL OBLÍCUAS
NO SE OBSERVAN ALTERACIONES CUTÁNEAS NI DEL MAMELÓN.
LAS MAMAS ESTÁN COMPUESTAS POR SECTORES DISPERSOS DE DENSIDAD FIBROGLANDULAR (MAMAS TIPO B).
NO SE OBSERVAN CALCIFICACIONES SOSPECHOSAS.
SE VISUALIZAN CALCIFICACIONES REDONDEADAS AISLADAS EN AMBAS MAMAS.
IMAGEN NODULAR CON CARÁCTER GANGLIONAR, EN LA REGIÓN PECTOAXILAR DERECHA.
SIN CAMBIOS SIGNIFICATIVOS CON RESPECTO A MAMOGRAFÍAS ANTERIORES REALIZADAS EN EL 2019 Y 2021 EN ESTE MISMO SERVICIO.
CONCLUSIÓN:
- CALCIFICACIONES CON CARACTERES BENIGNOS EN AMBAS MAMAS.
- BI-RADS 2 (Según la ACR).
RECOMENDACIONES:
- SE SUGIERE CORRELACIÓN CON ECOGRAFÍA MAMARIA Y CONTROL MAMOGRÁFICO ANUAL.